Edad: 67 años
Indicación: Control
Antecedentes familiares: No
Terapia hormonal: T4
FUM: hace 22 años
Hijos: 2

MAMOGRAFÍA DIGITALIZADA BILATERAL CRÁNEO-CAUDAL Y MEDIO LATERAL OBLÍCUAS
No se observan alteraciones cutáneas ni del pezón.
Las mamas están compuestas por tejido adiposo casi en su totalidad (tipo a).
No se observan calcificaciones sospechosas.
Se evidencian calcificaciones vasculares incipientes en ambas mamas.
Imágenes nodulares con caracteres ganglionares, en ambas regiones pectoaxilares.
CONCLUSIÓN:
- Calcificaciones con caracteres benignos en ambas mamas.
- Bi-rads 2 (según la ACR).
RECOMENDACIONES:
- Se sugiere control mamográfico anual.